Edad: 67 años
Indicación: Cirugía de mama derecha por nódulo
Historia familiar: Tía(s)
Terapia hormonal: No
Última menstruación: hace 16 años
Número de hijos: 6
MAMOGRAFÍA DIGITAL BILATERAL CRÁNEO-CAUDAL Y MEDIO LATERAL OBLÍCUAS
LAS MAMAS ESTÁN COMPUESTAS POR SECTORES DISPERSOS DE DENSIDAD FIBROGLANDULAR (MAMAS TIPO B).
EN LA REGIÓN PERIAREOLAR Y CUADRANTE SUPERIOR DE LA MAMA DERECHA, SE VISUALIZA RETRACCIÓN Y ENGROSAMIENTO CUTÁNEO, CON LIGERA DISTORSIÓN DE LA ARQUITECTURA PARENQUIMATOSA A ESE NIVEL, A CORRELACIÓNAR CON ANTECEDENTE QUIRÚRGICO.
NO SE OBSERVAN CALCIFICACIONES SOSPECHOSAS.
SE VISUALIZAN CALCIFICACIONES VASCULARES INCIPIENTES Y PUNTIFORMES AISLADAS EN AMBAS MAMAS.
IMÁGENES NODULARES CON CARACTERES GANGLIONARES EN LA REGIÓN PECTOAXILAR DERECHA.
SIN CAMBIOS SIGNIFICATIVOS CON RESPECTO A MAMOGRAFÍAS ANTERIORES REALIZADAS EN EL 2018, 2020 Y 2021 EN ESTE MISMO SERVICIO.
CONCLUSIÓN:
- ÁREA DE DISTORSIÓN PARENQUIMATOSA EN MAMA DERECHA, EN PROBABLE RELACIÓN A CAMBIOS POSQUIRÚRGICOS.
- CALCIFICACIONES CON CARACTERES BENIGNOS EN AMBAS MAMAS.
- BI-RADS 2 (Según la ACR).
RECOMENDACIONES:
- SE SUGIERE CONTROL MAMOGRÁFICO ANUAL.